EDAD: 68 años
INDICACIÓN: Control
HISTORIA FAMILIAR: No
TRATAMIENTO HORMONAL: No
ÚLTIMA MENSTRUACIÓN: hace 18 años
NÚMERO DE HIJOS: 3
MAMOGRAFÍA DIGITALIZADA BILATERAL CRÁNEO-CAUDAL Y MEDIO LATERAL OBLÍCUAS
NO SE OBSERVAN ALTERACIONES CUTÁNEAS NI DEL PEZÓN.
LAS MAMAS ESTÁN COMPUESTAS POR SECTORES DISPERSOS DE DENSIDAD FIBROGLANDULAR, OBSERVÁNDOSE MAYOR CONFLUENCIA ESTROMAL EN AMBAS REGIONES RETROAREOLARES (MAMAS TIPO B).
NO SE OBSERVAN CALCIFICACIONES SOSPECHOSAS.
SE VISUALIZA UNA CALCIFICACIÓN ANULAR EN LA MAMA IZQUIERDA.
IMÁGENES NODULARES CON CARACTERES GANGLIONARES EN AMBAS REGIONES PECTOAXILARES.
AMBAS REGIONES PECTOAXILARES LIGERAMENTE PROMINENTES, A EXPENSAS DE TEJIDO ADIPOSO.
CONCLUSIÓN:
- CALCIFICACIÓN CON CARÁCTER BENIGNO EN LA MAMA IZQUIERDA.
- BI-RADS 2 (Según la ACR).
RECOMENDACIONES:
- SE SUGIERE CORRELACIÓN CON ECOGRAFÍA MAMARIA Y CONTROL MAMOGRÁFICO ANUAL.